Edad: 60 años
Motivo del estudio: Control
Historia familiar: No
Terapia hormonal: T4
FUM: hace 10 años
Número de hijos: 2

MAMOGRAFÍA DIGITALIZADA BILATERAL CRÁNEO-CAUDAL Y MEDIO LATERAL OBLÍCUAS
No se observan alteraciones cutáneas ni del pezón.
Las mamas están compuestas por sectores dispersos de densidad fibroglandular (ACR tipo b).
Se evidencia una calcificación redondeada aislada en la mama izquierda.
No se visualizan calcificaciones sospechosas de malignidad.
Las regiones pectoaxilares abarcadas se presentan libres.
No se cuenta con estudios previos para informe comparativo.
CONCLUSIÓN:
- Calcificación con carácter benigno en la mama izquierda.
- BI-RADS ® 2 (según la ACR).
RECOMENDACIONES:
- Se sugiere control anual.